Edad: 49 años
Indicación: Cirugía de ambas mamas por nódulos - Control
Historia familiar: No
Tratamiento hormonal: No
FUM: hace 1 año
Número de hijos: 0

MAMOGRAFÍA DIGITAL BILATERAL CRÁNEO-CAUDAL Y MEDIO LATERAL OBLÍCUAS
Las mamas se presentan heterogéneamente densas que podrían ocultar algunos nódulos pequeños (mamas tipo c).
En ambas mamas impresionan algunas opacidades nodulares ovaladas, isodensas y de márgenes oscurecidos, que miden entre 6 y 12 mm de diámetro mayor.
No se observan calcificaciones sospechosas.
se evidencian calcificaciones vasculares incipientes y calcificaciones redondeadas aisladas en ambas mamas.
Imágenes nodulares con caracteres ganglionares en ambas regiones pectoaxilares.
Sin cambios significativos con respecto a mamografías anteriores.
CONCLUSIÓN:
- Mamas con áreas densas.
- Calcificaciones con caracteres benignos en ambas mamas.
- Imágenes nodulares en ambas mamas, las cuales según última ecografía mamaria con que contamos, corresponderían a formaciones quísticas simples y a nódulos sólidos. Bi-rads 2 (Según la ACR).
RECOMENDACIONES:
- Se sugiere correlación con ecografía mamaria actualizada y controles según criterio del médico tratante.